Edad: 62 años
Motivo: Control
Antecedentes familiares: No
Terapia hormonal: T4
Última menstruación: hace 27 años
Número de hijos: 1
MAMOGRAFÍA DIGITALIZADA BILATERAL CRÁNEO-CAUDAL Y MEDIO LATERAL OBLÍCUAS
Las mamas se presentan heterogéneamente densas que podría ocultar algunos nódulos pequeños (mamas tipo c).
En ambas mamas impresionan algunas opacidades nodulares ovaladas, isodensas y de márgenes oscurecidos, que miden entre 5 y 8 mm de diámetro mayor.
No se observan calcificaciones sospechosas.
Se visualizan calcificaciones redondeadas aisladas en ambas mamas.
Las regiones pectoaxilares abarcadas se presentan libres.
CONCLUSIÓN:
- Mamas con áreas densas.
- Opacidades nodulares de naturaleza a determinar en ambas mamas.
- Calcificaciones con caracteres benignos en ambas mamas.
- Bi-rads 0 (según la ACR). Requerirá de estudio complementario.
RECOMENDACIONES:
- Se sugiere ecografía mamaria para posterior recategorización.